EDAD: 66 años
MOTIVO: Control
HISTORIA FAMILIAR: No
TERAPIA HORMONAL: No
ÚLTIMA MENSTRUACIÓN: hace 16 años
HIJOS: 1

MAMOGRAFÍA DIGITALIZADA BILATERAL CRÁNEO-CAUDAL Y MEDIO LATERAL OBLÍCUAS
No se observan alteraciones cutáneas ni del pezón.
Las mamas están compuestas por sectores dispersos de densidad fibroglandular (ACR tipo b).
En ambas mamas impresionan algunas pequeñas opacidades nodulares ovaladas, isodensas y de márgenes oscurecidos, que miden hasta 6 mm de diámetro mayor, sin cambios con respecto a mamografía anterior.
Se evidencian calcificaciones vasculares incipientes y puntiformes aisladas en ambas mamas y una calcificación anular en la mama izquierda.
No se visualizan calcificaciones sospechosas de malignidad.
Imágenes nodulares con caracteres ganglionares, en ambas regiones pectoaxilares.
CONCLUSIÓN Y VALORACIÓN:
- Opacidades nodulares, de aspecto benigno, en ambas mamas.
- Calcificaciones con caracteres benignos en ambas mamas.
- BI-RADS ® 2 (según la ACR).
RECOMENDACIONES:
- Se sugiere correlación con ecografía mamaria y control mamográfico anual.